Edad: 51 años
Indicación: Control
Historia familiar: No
Tratamiento hormonal: No
FUM: este mes
Hijos: 2
MAMOGRAFÍA DIGITALIZADA BILATERAL CRÁNEO-CAUDAL Y MEDIO LATERAL OBLÍCUAS
No se observan alteraciones cutáneas ni del pezón.
Las mamas se presentan heterogéneamente densas que podría ocultar algunos nódulos pequeños (mamas tipo c).
En el CSE, plano posterior de la mama derecha, se visualiza una pequeña imagen nodular redondeada, isodensa, circunscrita, de 3 mm de diámetro, con caracteres de ganglio linfático intramamario.
No se observan calcificaciones sospechosas.
Imágenes nodulares con caracteres ganglionares en ambas regiones pectoaxilares.
Sin cambios significativos con respecto a mamografías anteriores.
CONCLUSIÓN:
- Mamas con áreas densas.
- Imagen nodular con carácter de GLI en la mama derecha.
- Bi-rads 2 (según la ACR).
RECOMENDACIONES:
- Se sugiere correlación con ecografía mamaria debido al patrón mamográfico y control mamográfico anual.